Edad: 41 años
Motivo del estudio: Control
Historia familiar: No
Terapia hormonal: No
Última menstruación: hace 3 años
MAMOGRAFÍA DIGITALIZADA BILATERAL CRÁNEO-CAUDAL Y MEDIO LATERAL OBLÍCUAS
No se observan alteraciones cutáneas ni del pezón.
Las mamas se presentan heterogéneamente densas que podría ocultar algunos nódulos pequeños (ACR tipo c).
No se observan calcificaciones sospechosas.
Imágenes nodulares con caracteres ganglionares, en la región pectoaxilar derecha.
CONCLUSIÓN:
- Mamas con áreas densas.
- BI-RADS ® 1 (según la ACR).
RECOMENDACIONES:
- Se sugiere correlación con ecografía mamaria debido al patrón mamográfico.